Edad: 76 años
Motivo del estudio: Control
Historia familiar: No
Tratamiento hormonal: No
Última menstruación: hace 25 años
Hijos: 2

MAMOGRAFÍA DIGITALIZADA BILATERAL CRÁNEO-CAUDAL Y MEDIO LATERAL OBLÍCUAS
No se observan alteraciones cutáneas ni del pezón.
Las mamas están compuestas por sectores dispersos de densidad fibroglandular (mamas tipo b).
En la mama izquierda, impresionan algunas opacidades nodulares ovaladas, isodensas y de márgenes oscurecidos, que miden entre 3 y 6 mm de diámetro mayor.
No se observan calcificaciones sospechosas.
Se visualizan calcificaciones vasculares incipientes en ambas mamas.
Las regiones pectoaxilares abarcadas se presentan libres.
CONCLUSIÓN:
- Opacidades nodulares de naturaleza a determinar en la mama izquierda.
- Calcificaciones con caracteres benignos en ambas mamas.
- Bi-rads 0 (según la ACR). Requerirá de estudio complementario.
RECOMENDACIONES:
- Se sugiere ecografía mamaria para posterior recategorización.